Edad: 43 años
Indicación: Nódulo en mama derecha
Antecedentes familiares: Madre
Tratamiento hormonal: Si
Última menstruación: hace 5 años
Número de hijos: 2

MAMOGRAFÍA DIGITAL BILATERAL CRÁNEO-CAUDAL Y MEDIO LATERAL OBLÍCUAS
NO SE OBSERVAN ALTERACIONES CUTÁNEAS NI DEL MAMELÓN.
LAS MAMAS SE PRESENTAN HETEROGÉNEAMENTE DENSAS, QUE PODRÍA OCULTAR ALGUNOS NÓDULOS PEQUEÑOS (MAMAS TIPO C).
EN EL CII, PLANO MEDIO DE LA MAMA DERECHA, SE VISUALIZA UNA IMAGEN NODULAR OVALADA, ISODENSA Y DE MÁRGENES OSCURECIDOS, QUE MIDE 15 MM DE DIÁMETRO MAYOR.
SE EVIDENCIAN CALCIFICACIONES PUNTIFORMES AISLADAS EN AMBAS MAMAS.
LAS REGIONES PECTOAXILARES ABARCADAS SE PRESENTAN LIBRES.
EN ESTUDIO ACTUAL SE VISUALIZA UNA IMAGEN NODULAR EN MAMA DERECHA, LA CUAL FUE DESCRITA COMO ÁREA DE ASIMETRÍA FOCAL EN MAMOGRAFÍAS ANTERIORES REALIZADAS EN EL 2019 Y 2021.
CONCLUSIÓN:
- MAMAS CON ÁREAS DENSAS.
- IMAGEN NODULAR DE NATURALEZA A DETERMINAR EN MAMA DERECHA.
- CALCIFICACIONES CON CARACTERES BENIGNOS EN AMBAS MAMAS.
- BI-RADS 0 (Según la ACR). Requerirá de estudio complementario.
RECOMENDACIONES:
- SE SUGIERE ECOGRAFÍA MAMARIA PARA POSTERIOR RECATEGORIZACIÓN.